EDAD: 63 años
MOTIVO DEL ESTUDIO: Control
HISTORIA FAMILIAR: No
TERAPIA HORMONAL: No
FUM: hace 24 años
HIJOS: 2

MAMOGRAFÍA DIGITALIZADA BILATERAL CRÁNEO-CAUDAL Y MEDIO LATERAL OBLÍCUAS
NO SE OBSERVAN ALTERACIONES CUTÁNEAS NI DEL PEZÓN.
LAS MAMAS ESTÁN COMPUESTAS POR TEJIDO ADIPOSO CASI EN SU TOTALIDAD (MAMAS TIPO A).
EN LA UNIÓN DE CUADRANTES, PLANO POSTERIOR DE LA MAMA DERECHA, IMPRESIONA UN ÁREA DE ASIMETRÍA FOCAL, LA CUAL REQUERIRÁ DE EVALUACIÓN COMPLEMENTARIA.
EN EL CSE, PLANO POSTERIOR TAMBIÉN DE LA MAMA DERECHA, SE VISUALIZA UNA IMAGEN NODULAR OVALADA, ISODENSA, CIRCUNSCRIPTA, DE 9 MM DE DIÁMETRO MAYOR, CON CARACTERES DE GANGLIO LINFÁTICO INTRAMAMARIO.
NO SE OBSERVAN CALCIFICACIONES SOSPECHOSAS.
SE EVIDENCIAN CALCIFICACIONES VASCULARES INCIPIENTES Y ANULARES EN AMBAS MAMAS.
IMÁGENES NODULARES CON CARACTERES GAGNLIONARES, EN AMBAS REGIONES PECTOAXILARES.
CONCLUSIÓN:
- ÁREA DE ASIMETRÍA FOCAL EN MAMA DERECHA.
- IMAGEN NODULAR CON CARÁCTER DE GLI EN MAMA DERECHA.
- CALCIFICACIONES CON CARACTERES BENIGNOS EN AMBAS MAMAS.
- BI-RADS 0 (Según la ACR). Requerirá de estudio complementario.
RECOMENDACIONES:
- SE SUGIERE ECOGRAFÍA MAMARIA PARA POSTERIOR RECATEGORIZACIÓN.